Edad: 61 años
Indicación: Control
Antecedentes familiares: No
Terapia hormonal: No
FUM: hace 7 años
Número de hijos: 3

MAMOGRAFÍA DIGITAL BILATERAL CRÁNEO-CAUDAL Y MEDIO LATERAL OBLÍCUAS
NO SE OBSERVAN ALTERACIONES CUTÁNEAS NI DEL MAMELÓN.
LAS MAMAS SE PRESENTAN HETEROGÉNEAMENTE DENSAS QUE PODRÍA OCULTAR ALGUNOS NÓDULOS PEQUEÑOS (MAMAS TIPO C).
EN LA UNIÓN DE CUADRANTES, PLANO MEDIO DE LA MAMA DERECHA, SE VISUALIZA UNA PEQUEÑA IMAGEN NODULAR OVALADA, ISODENSA Y DE MÁRGENES OSCURECIDOS, QUE MIDE 6 MM DE DIÁMETRO MAYOR.
NO SE OBSERVAN CALCIFICACIONES SOSPECHOSAS.
SE EVIDENCIAN CALCIFICACIONES PUNTIFORMES AISLADAS EN AMBAS MAMAS.
IMÁGENES NODULARES VISUALIZADOS PARCIALMENTE, CON CARACTERES GANGLIONARES, EN AMBAS REGIONES PECTOAXILARES.
CONCLUSIÓN:
- MAMAS CON ÁREAS DENSAS.
- IMAGEN NODULAR DE NATURALEZA A DETERMINAR EN MAMA DERECHA.
- CALCIFICACIONES CON CARACTERES BENIGNOS EN AMBAS MAMAS.
- BI-RADS 0 (Según la ACR). Requerirá de estudio complementario.
RECOMENDACIONES:
- SE SUGIERE ECOGRAFÍA MAMARIA PARA POSTERIOR RECATEGORIZACIÓN.